Edad: 49 años
Motivo del estudio: Control
Antecedentes familiares: No
Tratamiento hormonal: No
Última menstruación: hace 5 meses
Hijos: 0
MAMOGRAFÍA DIGITALIZADA BILATERAL CRÁNEO-CAUDAL Y MEDIO LATERAL OBLÍCUAS
No se observan alteraciones cutáneas ni del pezón.
Las mamas se presentan heterogéneamente densas y con patrón micronodular (tipo c).
No se observan calcificaciones sospechosas.
Se visualizan calcificaciones puntiformes aisladas en ambas mamas.
Imágenes nodulares con caracteres ganglionares en ambas regiones pectoaxilares.
Sin cambios significativos con respecto a mamografía anterior.
CONCLUSIÓN:
- Mamas con áreas densas y patrón micronodular.
- Calcificaciones con caracteres benignos en ambas mamas.
- Bi-rads 2 (según la ACR).
RECOMENDACIONES:
- Se sugiere correlación con ecografía mamaria debido al patrón mamográfico.